Edad: 51 años
Indicación: Primer control
Antecedentes familiares: No
Tratamiento hormonal: No
Última menstruación: hace 6 meses
Hijos: 7

MAMOGRAFÍA DIGITAL BILATERAL CRÁNEO-CAUDAL Y MEDIO LATERAL OBLÍCUAS
NO SE OBSERVAN ALTERACIONES CUTÁNEAS NI DEL MAMELÓN.-
LAS MAMAS ESTÁN COMPUESTAS POR SECTORES DISPERSOS DE DENSIDAD FIBROGLANDULAR (MAMAS TIPO B).
NO SE OBSERVAN CALCIFICACIONES SOSPECHOSAS.-
SE VISUALIZAN CALCIFICACIONES PUNTIFORMES AISLADAS EN AMBAS MAMAS.
IMÁGENES NODULARES CON CARACTERES GANGLIONARES EN LA REGIÓN PECTOAXILAR IZQUIERDA.-
CONCLUSIÓN:
- CALCIFICACIONES CON CARACTERES BENIGNOS EN AMBAS MAMAS.-
- BI-RADS 2 (Según la ACR).
RECOMENDACIONES:
- SE SUGIERE CONTROL ANUAL.-